Edad: 39 años
Indicación: Control
Antecedentes familiares: Tía(s)
Tratamiento hormonal: No
Última menstruación: el mes pasado
Hijos: 1

MAMOGRAFÍA DIGITALIZADA BILATERAL CRÁNEO-CAUDAL Y MEDIO LATERAL OBLÍCUAS
No se observan alteraciones cutáneas ni del pezón.
Las mamas se presentan heterogéneamente densas que podría ocultar algunos nódulos pequeños (ACR tipo c).
En la incidencia MLO, región superior, plano posterior de la mama derecha, se observa una imagen nodular ovalada, isodensa, circunscrita, de 5 mm de diámetro mayor, con caracteres de ganglio linfático intramamario.
Se evidencian calcificaciones puntiformes aisladas en ambas mamas.
No se visualizan calcificaciones sospechosas de malignidad.
Las regiones pectoaxilares abarcadas se presentan libres.
No se cuenta con estudios previos para informe comparativo.
IMPRESIÓN DIAGNÓSTICA Y VALORACIÓN:
- Mamas con áreas densas.
- Imagen nodular con carácter de GLI en la mama derecha.
- Calcificaciones con caracteres benignos en ambas mamas.
- BI-RADS ® 2 (según la ACR).
RECOMENDACIONES:
- Se sugiere correlación con ecografía mamaria debido al patrón mamográfico.